Edad: 42 años
Indicación: Control
Historia familiar: No
Tratamiento hormonal: Antic
Última menstruación: el mes pasado
Hijos: 2
MAMOGRAFÍA DIGITAL BILATERAL CRÁNEO-CAUDAL Y MEDIO LATERAL OBLÍCUAS
NO SE OBSERVAN ALTERACIONES CUTÁNEAS NI DEL MAMELÓN.
LAS MAMAS SE PRESENTAN HETEROGÉNEAMENTE DENSAS QUE PODRÍA OCULTAR ALGUNOS NÓDULOS PEQUEÑOS (MAMAS TIPO C).
NO SE OBSERVAN CALCIFICACIONES SOSPECHOSAS.
SE VISUALIZAN CALCIFICACIONES PUNTIFORMES AISLADAS EN AMBAS MAMAS.
IMÁGENES NODULARES CON CARACTERES GANGLIONARES EN AMBAS REGIONES PECTOAXILARES.
SIN CAMBIOS SIGNIFICATIVOS CON RESPECTO A MAMOGRAFÍA ANTERIOR REALIZADA EN FECHA 23-05-18.
CONCLUSIÓN:
- MAMAS CON ÁREAS DENSAS.
- CALCIFICACIONES CON CARACTERES BENIGNOS EN AMBAS MAMAS.
ECOGRAFÍA MAMARIA DE FECHA 04-01-21 INFORMA QUISTE SIMPLE EN MAMA IZQUIERDA. BI-RADS 2 (Según la ACR).
RECOMENDACIONES:
- SE SUGIERE CONTROLES HABITUALES.